Edad: 76 años
Motivo: Cirugía conservadora de mama derecha por Cancer
Historia familiar: Hermana(s)
Terapia hormonal: No
Última menstruación: hace 24 años
Hijos: 4
MAMOGRAFÍA DIGITAL BILATERAL CRÁNEO-CAUDAL Y MEDIO LATERAL OBLÍCUAS
LAS MAMAS ESTÁN COMPUESTAS POR TEJIDO ADIPOSO CASI EN SU TOTALIDAD (MAMAS TIPO A).
EN EL CSE DE LA MAMA DERECHA SE OBSERVA RETRACCIÓN CUTÁNEA, CON ÁREA DE DISTORSIÓN DE LA ARQUITECTURA PARENQUIMATOSA A ESE NIVEL, ASOCIADA A CALCIFICACIÓN DISTRÓFICA, A CORRELACIONAR CON ANTECEDENTE QUIRÚRGICO DE LA PACIENTE.
NO SE OBSERVAN CALCIFICACIONES SOSPECHOSAS.
SE EVIDENCIAN CALCIFICACIONES VASCULARES EN AMBAS MAMAS Y ANULARES EN LA MAMA DERECHA.
IMÁGENES NODULARES CON CARACTERES GANGLIONARES EN AMBAS REGIONES PECTOAXILARES.
SIN CAMBIOS SIGNIFICATIVOS CON RESPECTO A MAMOGRAFÍA ANTERIOR.
CONCLUSIÓN:
- ÁREA DE DISTORSIÓN PARENQUIMATOSA EN MAMA DERECHA, EN PROBABLE RELACIÓN A CAMBIOS POSQUIRÚRGICOS.
-   CALCIFICACIONES CON CARACTERES BENIGNOS EN AMBAS MAMAS.
-   BI-RADS 2 (Según la ACR).
RECOMENDACIONES:
- SE SUGIERE CONTROL MAMOGRÁFICO ANUAL.